Edad: 65 años
Motivo del estudio: Control
Historia familiar: No
Terapia hormonal: No
Última menstruación: hace 18 años
Número de hijos: 3
MAMOGRAFÍA DIGITALIZADA BILATERAL CRÁNEO-CAUDAL Y MEDIO LATERAL OBLÍCUAS
No se observan alteraciones cutáneas ni del pezón.
Las mamas están compuestas por sectores dispersos de densidad fibroglandular (ACR tipo b).
En el CSE, plano posterior de la mama derecha, se observa una imagen nodular redondeada, isodensa, circunscrita, de 5 mm de diámetro, con caracteres de ganglio linfático intramamario.
No se visualizan calcificaciones sospechosas de malignidad.
Se evidencian calcificaciones puntiformes aisladas en ambas mamas.
Imágenes nodulares con caracteres ganglionares en ambas regiones pectoaxilares.
No se cuenta con estudios anteriores para informe comparativo.
CONCLUSIÓN Y VALORACIÓN:
- Imagen nodular con carácter de GLI en la mama derecha.
- Calcificaciones con caracteres benignos en ambas mamas.
- BI-RADS ® 2 (según la ACR).
RECOMENDACIONES:
- Se sugiere control anual.